Edad: 69 años
Motivo del estudio: Control
Historia familiar: No
Terapia hormonal: No
FUM: hace 20 años
Número de hijos: 10
MAMOGRAFÍA DIGITALIZADA BILATERAL CRÁNEO-CAUDAL Y MEDIO LATERAL OBLÍCUAS
No se observan alteraciones cutáneas. Impresiona pezón umbilicado izquierdo.
Las mamas están compuestas por sectores dispersos de densidad fibroglandular (mamas tipo b).
En la mama izquierda, se visualizan al menos tres pequeñas imágenes nodulares ovaladas, isodensas, circunscritas, dos de ellas en el plano medio, la ubicada en el CII mide 6 mm y la otra, en el CSE, mide 4 mm de diámetro, y la tercera imagen, en el plano posterior, CSE, mide 5 mm de diámetro mayor (¿ganglios linfáticos intramamarios?).
No se observan calcificaciones sospechosas.
Se evidencian calcificaciones vasculares en ambas mamas.
Imágenes nodulares con caracteres ganglionares en ambas regiones pectoaxilares.
CONCLUSIÓN:
- Imágenes nodulares de naturaleza a determinar en mama izquierda.
- Calcificaciones con caracteres benignos en ambas mamas.
- Bi-rads 0 (según la ACR). Requerirá de estudio complementario.
RECOMENDACIONES:
- Se sugiere ecografía mamaria para posterior recategorización.